EDAD: 62 años
MOTIVO DEL ESTUDIO: Control
ANTECEDENTES FAMILIARES: No
TERAPIA HORMONAL: T4
FUM: hace 14 años
HIJOS: 2

MAMOGRAFÍA DIGITALIZADA BILATERAL CRÁNEO-CAUDAL Y MEDIO LATERAL OBLÍCUAS
No se observan alteraciones cutáneas ni del pezón.
Las mamas se presentan heterogéneamente densas en ambas regiones retroareolares, que podría ocultar algunos nódulos pequeños, el resto de las dos mamas se compone principalmente de tejido adiposo (mamas tipo c).
En ambas mamas se visualizan varias imágenes nodulares ovaladas, isodensas, algunas circunscritas y otras de márgenes oscurecidos, que miden entre 4 y 17 mm de diámetro mayor.
Se evidencian calcificaciones vasculares incipientes y puntiformes aisladas en ambas mamas y una anular en la mama izquierda. En la incidencia CC, región retroareolar de la mama izquierda, llama la atención un grupo de calcificaciones, las cuales en la incidencia MLO, impresionan ser de origen vascular.
Imágenes nodulares con caracteres ganglionares en la región pectoaxilar derecha.
CONCLUSIÓN:
- Mamas con áreas densas.
- Imágenes nodulares de naturaleza a determinar en ambas mamas.
- Calcificaciones con caracteres de benignidad en ambas mamas.
- Bi-rads 0 (según la ACR). Requerirá de estudio complementario.
RECOMENDACIONES:
- Se sugiere ecografía mamaria para posterior recategorización.